Edad: 42 años
Indicación: Control
Antecedentes familiares: No
Terapia hormonal: No
Última menstruación: este mes
Número de hijos: 4
MAMOGRAFÍA DIGITALIZADA BILATERAL CRÁNEO-CAUDAL Y MEDIO LATERAL OBLÍCUAS
NO SE OBSERVAN ALTERACIONES CUTÁNEAS NI DEL PEZÓN.
LAS MAMAS SE PRESENTAN HETEROGÉNEAMENTE DENSAS QUE PODRÍA OCULTAR ALGUNOS NÓDULOS PEQUEÑOS (MAMAS TIPO C).
EN LA UNIÓN DE CUADRANTES, PLANO MEDIO DE LA MAMA IZQUIERDA, IMPRESIONA UNA OPACIDAD NODULAR OVALADA, ISODENSA Y DE MÁRGENES OSCURECIDOS, DE 7 MM DE DIÁMETRO MAYOR.
NO SE OBSERVAN CALCIFICACIONES SOSPECHOSAS.
IMÁGENES NODULARES CON CARACTERES GANGLIONARES EN LA REGIÓN PECTOAXILAR DERECHA.
CONCLUSIÓN:
- MAMAS CON ÁREAS DENSAS.
- OPACIDAD NODULAR DE NATURALEZA A DETERMINAR EN LA MAMA IZQUIERDA.
- BI-RADS 0 (Según la ACR). Requerirá de estudio complementario.
RECOMENDACIONES:
- SE SUGIERE ECOGRAFÍA MAMARIA PARA POSTERIOR RECATEGORIZACIÓN.